EDAD: 82 años
MOTIVO: Paciente refiere cirugía de la mama izquierda
ANTECEDENTES FAMILIARES: Madre
TRATAMIENTO HORMONAL: No
FUM: hace 37 años
NÚMERO DE HIJOS: 3

MAMOGRAFÍA DIGITALIZADA BILATERAL CRÁNEO-CAUDAL Y MEDIO LATERAL OBLÍCUAS
LAS MAMAS ESTÁN COMPUESTAS POR SECTORES DISPERSOS DE DENSIDAD FIBROGLANDULAR (MAMAS TIPO B).
IMPRESIONA RETRACCIÓN CUTÁNEA EN LA REGIÓN PECTOAXILAR Y CSE DE LA MAMA IZQUIERDA, CON LIGERO ENGROSAMIENTO CUTÁNEO PERIAREOLAR, EN PROBALBEL REALCIÓN A CAMBIOS POSQUIRÚRGICOS.
EN EL CSE, PLANO ANTERIOR DE LA MAMA DERECHA, SE VISUALIZA UN ÁREA DE ASIMETRÍA FOCAL, LA CUAL REQUERIRÁ DE EVALUACIÓN COMPLEMENTARIA.
NO SE OBSERVAN CALCIFICACIONES SOSPECHOSAS.
SE EVIDENCIAN CALCIFICACIONES VASCULARES EN LA MAMA DERECHA Y REONDEADAS AISLADAS EN AMBAS MAMAS.
IMÁGENES NODULARES CON CARACTERES GANGLIONARES, EN LA REGIÓN PECTOAXILAR DERECHA.
CONCLUSIÓN:
- BI-RADS 0 (Según la ACR). Requerirá de estudio complementario.
RECOMENDACIONES:
- SE SUGIERE ECOGRAFÍA MAMARIA PARA POSTERIOR RECATEGORIZACIÓN.